Edad: 68 años
Indicación: Control
Antecedentes familiares: No
Tratamiento hormonal: No
Última menstruación: hace 20 años
Hijos: 2

MAMOGRAFÍA DIGITAL BILATERAL CRÁNEO-CAUDAL Y MEDIO LATERAL OBLÍCUAS
NO SE OBSERVAN ALTERACIONES CUTÁNEAS. IMPRESIONA PEZÓN UMBILICADO BILATERAL.
LAS MAMAS ESTÁN COMPUESTAS POR SECTORES DISPERSOS DE DENSIDAD FIBROGLANDULAR (TIPO B).
NO SE OBSERVAN CALCIFICACIONES SOSPECHOSAS.
SE VISUALIZAN CALCIFICACIONES VASCULARES Y REDONDEADAS EN AMBAS MAMAS.
EN AMBAS REGIONES PECTOAXILARES IMPRESIONA ESTROMA MAMARIO ESCASO, COMPATIBLE CON MAMA SUPERNUMERARIA TIPO IV (CLASIFICACIÓN DE KAJAVA).
IMÁGENES NODULARES VISUALIZADOS PARCIALMENTE, CON CARACTERES GANGLIONARES EN AMBAS REGIONES PECTOAXILARES.
CONCLUSIÓN:
- CALCIFICACIONES CON CARACTERES BENIGNOS EN AMBAS MAMAS.
- IMAGEN SUGERENTE DE MAMA AXILAR BILATERAL.
- BI-RADS 2 (Según la ACR).
RECOMENDACIONES:
- SE SUGIERE CORRELACIÓN CON ECOGRAFÍA MAMARIA Y CONTROLES HABITUALES.